Edad: 32 años
Indicación: Control
Historia familiar: Hermana(s)
Tratamiento hormonal: No
Última menstruación: el mes pasado
Hijos: 0
MAMOGRAFÍA DIGITAL BILATERAL CRÁNEO-CAUDAL Y MEDIO LATERAL OBLÍCUAS
NO SE OBSERVAN ALTERACIONES CUTÁNEAS NI DEL MAMELÓN.
LAS MAMAS SON MUY DENSAS, LO QUE DISMINUYE LA SENSIBILIDAD MAMOGRÁFICA (TIPO D).
NO SE OBSERVAN CALCIFICACIONES SOSPECHOSAS.
IMAGEN NODULAR VISUALIZADO PARCIALMENTE, CON CARÁCTER GANGLIONAR, EN LA REGIÓN PECTOAXILAR DERECHA.
SIN CAMBIOS SIGNIFICATIVOS CON RESPECTO A MAMOGRAFÍA ANTERIOR REALIZADA EN FECHA 03-10-20 EN ESTE MISMO SERVICIO.
CONCLUSIÓN:
- MAMAS DENSAS.
- BI-RADS 1 (Según la ACR).
RECOMENDACIONES:
- SE SUGIERE ECOGRAFÍA MAMARIA DEBIDO AL PATRÓN MAMOGRÁFICO.